Edad: 51 años
Motivo: Control
Historia familiar: No
Tratamiento hormonal: No
FUM: hace 1 año
Número de hijos: 3

MAMOGRAFÍA DIGITALIZADA BILATERAL CRÁNEO-CAUDAL Y MEDIO LATERAL OBLÍCUAS
No se observan alteraciones cutáneas ni del pezón.
Las mamas están compuestas por tejido adiposo casi en su totalidad (ACR tipo a).
No se logra apreciar nódulos, asimetrías ni distorsión de la arquitectura parenquimatosa.
No se visualizan calcificaciones sospechosas de malignidad.
Imágenes nodulares con caracteres ganglionares, en la región pectoaxilar izquierda.
No se cuenta con estudios anteriores para informe comparativo.
CONCLUSIÓN Y VALORACIÓN:
- Mamografía dentro de los parámetros normales para la edad de la paciente.
- BI-RADS ® 1 (según la ACR).
RECOMENDACIONES:
- Se sugiere control mamográfico anual.